Edad: 67 años
Indicación: Control
Antecedentes familiares: No
Tratamiento hormonal: No
FUM: hace 25 años
Número de hijos: 10
MAMOGRAFÍA DIGITAL BILATERAL CRÁNEO-CAUDAL Y MEDIO LATERAL OBLÍCUAS
NO SE OBSERVAN ALTERACIONES CUTÁNEAS NI DEL MAMELÓN.
LAS MAMAS ESTÁN COMPUESTAS POR TEJIDO ADIPOSO CASI EN SU TOTALIDAD (MAMAS TIPO A).
EN EL CSE, PLANO POSTERIOR DE AMBAS MAMAS, SE VISUALIZAN TRES PEQUEÑAS IMÁGENES NODULARES OVALADAS, ISODENSAS, CIRCUNSCRITAS, DOS DEL LADO DERECHO, DE 3 Y 5 MM DE DIÁMETRO, Y UNA DEL LADO IZQUIERDO, DE 4 MM DE DIÁMETRO MAYOR, CON CARACTERES DE GANGLIOS LINFÁTICOS INTRAMAMARIOS.
NO SE OBSERVAN CALCIFICACIONES SOSPECHOSAS.
SE EVIDENCIAN CALCIFICACIONES VASCULARES EN AMBAS MAMAS.
IMÁGENES NODULARES CON CARACTERES GANGLIONARES EN AMBAS REGIONES PECTOAXILARES.
AMBAS REGIONES PECTOAXILARES PROMINENTES, A EXPENSAS DE TEJIDO ADIPOSO.
CONCLUSIÓN:
-  IMÁGENES NODULARES CON CARACTERES DE GLI EN AMBAS MAMAS.
- CALCIFICACIONES CON CARACTERES BENIGNOS EN AMBAS MAMAS.
- BI-RADS 2 (Según la ACR).
RECOMENDACIONES:
- SE SUGIERE CONTROL MAMOGRÁFICO ANUAL.